Edad: 41 años
Indicación: Control
Historia familiar: No
Tratamiento hormonal: No
FUM: hace 2 años
Hijos: 2
MAMOGRAFÍA DIGITAL BILATERAL CRÁNEO-CAUDAL Y MEDIO LATERAL OBLÍCUAS
NO SE OBSERVAN ALTERACIONES CUTÁNEAS NI DEL MAMELÓN.
LAS MAMAS SE PRESENTAN HETEROGÉNEAMENTE DENSAS QUE PODRÍAN OCULTAR ALGUNOS NÓDULOS PEQUEÑOS (MAMAS TIPO C).
NO SE OBSERVAN CALCIFICACIONES SOSPECHOSAS.
SE VISUALIZAN CALCIFICACIONES PUNTIFORMES AISLADAS EN AMBAS MAMAS.
IMÁGENES NODULARES VISUALIZADOS PARCIALMENTE, CON CARACTERES GANGLIONARES, EN AMBAS REGIONES PECTOAXILARES.
SIN CAMBIOS SIGNIFICATIVOS CON RESPECTO A MAMOGRAFÍA ANTERIOR REALIZADA EN FECHA 27-11-20 EN ESTE MISMO SERVICIO.
CONCLUSIÓN:
- MAMAS CON ÁREAS DENSAS.
- CALCIFICACIONES CON CARACTERES BENIGNOS EN AMBAS MAMAS.
- BI-RADS 2 (Según la ACR).
RECOMENDACIONES:
- SE SUGIERE ECOGRAFÍA MAMARIA DEBIDO AL PATRÓN MAMOGRÁFICO.